EDAD: 51 años
MOTIVO: Control
ANTECEDENTES FAMILIARES: No
TRATAMIENTO HORMONAL: No
ÚLTIMA MENSTRUACIÓN: hace 2 meses
NÚMERO DE HIJOS: 2
MAMOGRAFÍA DIGITALIZADA BILATERAL CRÁNEO-CAUDAL Y MEDIO LATERAL OBLÍCUAS
No se observan alteraciones cutáneas ni del pezón.
Las mamas están compuestas por sectores dispersos de densidad fibroglandular (ACR tipo b).
En el CSE, plano medio de la mama izquierda, y con proyección periférica, se visualiza una opacidad nodular, la cual, según la ectoscopía, correspondería a nevus cutáneo.
Se evidencian calcificaciones puntiformes aisladas en ambas mamas.
No se observan calcificaciones sospechosas de malignidad.
Imágenes nodulares con caracteres ganglionares en ambas regiones pectoaxilares.
No se cuenta con estudios previos para informe comparativo.
CONCLUSIÓN:
- Calcificaciones con caracteres benignos en ambas mamas.
- BI-RADS ® 2 (según la ACR).
RECOMENDACIONES:
- Se sugiere control anual.